Edad: 52 años
Motivo: Control
Historia familiar: Tía(s)
Tratamiento hormonal: T4
Última menstruación: el mes pasado
Hijos: 3
MAMOGRAFÍA DIGITALIZADA BILATERAL CRÁNEO-CAUDAL Y MEDIO LATERAL OBLÍCUAS
No se observan alteraciones cutáneas ni del pezón.
Las mamas están compuestas por sectores dispersos de densidad fibroglandular (mamas tipo b).
No se observan calcificaciones sospechosas.
Se evidencian calcificaciones vasculares incipientes y calcificaciones puntiformes aisladas en ambas mamas.
Las regiones pectoaxilares abarcadas se presentan libres.
Sin cambios significativos con respecto a mamografía anterior.
Observación: En ambas mamas se visualizan algunas imágenes densas redondeadas, las cuales corresponderían a defectos artefactuales.
CONCLUSIÓN:
- Calcificaciones con caracteres benignos en ambas mamas.
- Bi-rads 2 (según la ACR).
RECOMENDACIONES:
- Se sugiere control anual.